Edad: 75 años
Motivo: Mastalgia
Antecedentes familiares: No
Terapia hormonal: No
FUM: hace 27 años
MAMOGRAFÍA DIGITALIZADA BILATERAL CRÁNEO-CAUDAL Y MEDIO LATERAL OBLÍCUAS
No se observan alteraciones cutáneas ni del pezón.
Las mamas están compuestas por tejido adiposo casi en su totalidad (mamas tipo a).
No se observan calcificaciones sospechosas.
Se evidencian calcificaciones vasculares incipientes en ambas mamas y redondeadas aisladas en la mama derecha.
Imagen nodular con carácter ganglionar, en la región pectoaxilar derecha.
CONCLUSIÓN:
- Calcificaciones con caracteres benignos en ambas mamas.
- Bi-rads 2 (según la ACR).
RECOMENDACIONES:
- Se sugiere control mamográfico anual.